EDAD: 41 años
MOTIVO DEL ESTUDIO: Primer control mamográfico
ANTECEDENTES FAMILIARES: No
TRATAMIENTO HORMONAL: No
FUM: este mes

MAMOGRAFÍA DIGITALIZADA BILATERAL CRÁNEO-CAUDAL Y MEDIO LATERAL OBLÍCUAS
NO SE OBSERVAN ALTERACIONES CUTÁNEAS NI DEL MAMELÓN.
LAS MAMAS SE PRESENTAN HETEROGÉNEAMENTE DENSAS QUE PODRÍA OCULTAR ALGUNOS NÓDULOS PEQUEÑOS (MAMAS TIPO C).
EN AMBAS MAMAS, SE VISUALIZAN MÚLTIPLES OPACIDADES NODULARES OVALADAS, ISODENSAS, ALGUNAS CIRCUNSCRITAS Y OTRAS DE MÁRGENES OSCURECIDOS, QUE MIDEN ENTRE 3 Y 12 MM DE DIÁMETRO MAYOR, LAS CUALES REQUERIRÁN DE EVALUACIÓN ECOGRÁFICA COMPLEMENTARIA.
NO SE OBSERVAN CALCIFICACIONES SOSPECHOSAS.
SE EVIDENCIAN CALCIFICACIONES PUNTIFORMES AISLADAS EN AMBAS MAMAS.
IMÁGENES NODULARES CON CARACTERES GANGLIONARES EN AMBAS REGIONES PECTOAXILARES.
CONCLUSIÓN:
- MAMAS CON ÁREAS DENSAS.
- OPACIDADES NODULARES DE NATURALEZA A DETERMINAR EN AMBAS MAMAS.
- CALCIFICACIONES CON CARACTERES BENIGNOS EN AMBAS MAMAS.
- BI-RADS 0 (Según la ACR). Requerirá de estudio complementario.
RECOMENDACIONES:
- SE SUGIERE ECOGRAFÍA MAMARIA PARA POSTERIOR RECATEGORIZACIÓN.